Edad: 53 años
Motivo: Control
Historia familiar: No
Terapia hormonal: No
FUM: hace 15 años
Número de hijos: 3
MAMOGRAFÍA DIGITALIZADA BILATERAL CRÁNEO-CAUDAL Y MEDIO LATERAL OBLÍCUAS
No se observan alteraciones cutáneas ni del pezón.
Las mamas están compuestas por tejido adiposo casi en su totalidad (ACR tipo a).
En el CSE, plano medio de la mama izquierda, se visualiza una imagen nodular ovalada, isodensa, circunscripta, de 7 mm de diámetro mayor, con caracteres de ganglio linfático intramamario.
No se observan calcificaciones sospechosas de malignidad.
Imágenes nodulares con caracteres ganglionares, en ambas regiones pectoaxilares.
No se cuenta con estudios previos para informe comparativo.
IMPRESIÓN DIAGNÓSTICA Y VALORACIÓN:
- Imagen nodular con carácter de GLI en mama izquierda.
- BI-RADS ® 2 (según la ACR).
RECOMENDACIONES:
- Se sugiere control mamográfico anual.